Edad: 65 años
Motivo: Control
Antecedentes familiares: No
Terapia hormonal: No
Última menstruación: hace 15 años
Número de hijos: 2
MAMOGRAFÍA DIGITALIZADA BILATERAL CRÁNEO-CAUDAL Y MEDIO LATERAL OBLÍCUAS
Las mamas están compuestas por tejido adiposo casi en su totalidad (ACR tipo a).
No se visualizan calcificaciones sospechosas de malignidad.
Se evidencian calcificaciones vasculares incipientes y redondeadas aisladas en ambas mamas.
Imágenes nodulares con caracteres ganglionares en ambas regiones pectoaxilares.
En ambas mamas se visualizan pliegues cutáneos producidos por la compresión.
No se cuenta con estudios previos para informe comparativo.
CONCLUSIÓN:
- Calcificaciones con caracteres benignos en ambas mamas.
- BI-RADS ® 2 (según la ACR).
RECOMENDACIONES:
- Se sugiere control mamográfico anual.